Edad: 51 años
Motivo del estudio: Control
Antecedentes familiares: No
Tratamiento hormonal: No
Última menstruación: hace 5 años
Número de hijos: 5
MAMOGRAFÍA DIGITALIZADA BILATERAL CRÁNEO-CAUDAL Y MEDIO LATERAL OBLÍCUAS
No se observan alteraciones cutáneas ni del pezón.
Las mamas están compuestas por sectores dispersos de densidad fibroglandular (ACR tipo b).
Llama la atención asimetría global de la mama izquierda, ya visualizada en mamografía anterior y la cual podría corresponder a mayor confluencia de tejido glandular mamario.
Se evidencian calcificaciones vasculares incipientes en ambas mamas.
No se observan calcificaciones sospechosas de malignidad.
En ambas regiones pectoaxilares impresiona estroma mamario escaso, compatible con mama supernumeraria Tipo IV (clasificación de Kajava).
Imágenes nodulares con caracteres ganglionares, en ambas regiones pectoaxilares.
IMPRESIÓN DIAGNÓSTICA Y VALORACIÓN:
- Asimetría global en mama izquierda, estable.
- Calcificaciones con caracteres benignos en ambas mamas.
- Imagen sugerente de mama axilar bilateral.
- BI-RADS ® 2 (según la ACR).
RECOMENDACIONES:
- Se sugiere correlación con ecografía mamaria y control mamográfico anual.